Edad: 55 años
Motivo: Control
Historia familiar: No
Terapia hormonal: No
Última menstruación: hace 1 año
Hijos: 3

MAMOGRAFÍA DIGITALIZADA BILATERAL CRÁNEO-CAUDAL Y MEDIO LATERAL OBLÍCUAS
No se observan alteraciones cutáneas ni del pezón.
Las mamas se presentan heterogéneamente densas que podría ocultar algunos nódulos pequeños (ACR tipo c).
Se evidencian calcificaciones redondeadas aisladas en ambas mamas.
No se visualizan calcificaciones sospechosas de malignidad.
Imagen nodular visualizado parcialmente, con carácter ganglionar, en la región pectoaxilar izquierda.
Sin cambios significativos con respecto a mamografía anterior.
CONCLUSIÓN Y VALORACIÓN:
- Mamas con áreas densas.
- Calcificaciones con caracteres benignos en ambas mamas.
Ecografía mamaria con la que contamos informa nódulo sólido en mama izquierda, el cual no logramos delimitar por este método.
- En confrontación mamográfica y ecográfica, corresponde a BI-RADS ® 2 (según la ACR).
RECOMENDACIONES:
- Se sugiere control anual.